EDAD: 71 años
INDICACIÓN: Control
ANTECEDENTES FAMILIARES: No
TRATAMIENTO HORMONAL: No
ÚLTIMA MENSTRUACIÓN: hace 20 años
HIJOS: 1

MAMOGRAFÍA DIGITAL BILATERAL CRÁNEO-CAUDAL Y MEDIO LATERAL OBLÍCUAS
NO SE OBSERVAN ALTERACIONES CUTÁNEAS NI DEL MAMELÓN.-
LAS MAMAS ESTÁN COMPUESTAS POR SECTORES DISPERSOS DE DENSIDAD FIBROGLANDULAR, OBSERVÁNDOSE MAYOR CONFLUENCIA ESTROMAL EN AMBOS CUADRANTES SUPEROEXTERNOS (MAMAS TIPO B).
SE VISUALIZAN CALCIFICACIONES VASCULARES INCIPIENTES, REDONDEADAS Y PUNTIFORMES AISLADAS EN AMBAS MAMAS.
NO SE OBSERVAN CALCIFICACIONES SOSPECHOSAS.
LAS REGIONES PECTOAXILARES ABARCADAS SE PRESENTAN LIBRES.
EN ESTUDIO ACTUAL EVIDENCIAMOS UNA LIGERA DISMINUCIÓN DE LA DENSIDAD MAMARIA Y NO DELIMITAMOS ÁREA DE ASIMETRÍA FOCAL EN MAMA IZQUIERDA DESCRITA EN MAMOGRAFÍA ANTERIOR REALIZADA EN FECHA 04-12-18.
CONCLUSIÓN:
- CALCIFICACIONES CON CARACTERES BENIGNOS EN AMBAS MAMAS.
- BI-RADS 2 (Según la ACR).
RECOMENDACIONES:
- SE SUGIERE CORRELACIÓN CON ECOGRAFÍA MAMARIA Y CONTROLES HABITUALES.